Edad: 41 años
Motivo del estudio: Mamas con prótesis - Control
Historia familiar: No
Terapia hormonal: No
Última menstruación: este mes
Hijos: 1
MAMOGRAFÍA DIGITAL BILATERAL CRÁNEO-CAUDAL Y MEDIO LATERAL OBLÍCUAS E INCIDENCIAS DE EKLUND
Mamas con prótesis de ubicación retroglandular.
Las mamas se presentan heterogéneamente densas que podría ocultar algunos nódulos pequeños (mamas tipo c).-
La cápsula de los implantes se observan íntegras, sin deformaciones ni desplazamientos.
No se observan calcificaciones sospechosas.
En ambas regiones pectoaxilares impresiona estroma mamario escaso, compatible con mama ectópica.
Imágenes nodulares con caracteres ganglionares en ambas regiones pectoaxilares.
CONCLUSIÓN:
-   MAMAS CON PROTESIS.
-   IMAGEN SUGERENTE DE MAMA AXILAR BILATERAL.
-  BI-RADS 2 (Según la ACR).
ECOGRAFÍA MAMARIA DE FECHA 23-12-19 INFORMA QUISTES SIMPLES EN AMBAS MAMAS.
RECOMENDACIONES:
- SE SUGIERE CONTROLES SEGÚN CRITERIO DEL MÉDICO TRATANTE.